Edad: 51 años
Indicación: Control
Historia familiar: Tía(s)
Terapia hormonal: No
Última menstruación: este mes
Número de hijos: 3
MAMOGRAFÍA DIGITAL BILATERAL CRÁNEO-CAUDAL Y MEDIO LATERAL OBLÍCUAS
NO SE OBSERVAN ALTERACIONES CUTÁNEAS NI DEL MAMELÓN.
LAS MAMAS ESTÁN COMPUESTAS POR TEJIDO ADIPOSO CASI EN SU TOTALIDAD (TIPO A).
NO SE OBSERVAN CALCIFICACIONES SOSPECHOSAS.
SE VISUALIZAN CALCIFICACIONES PUNTIFORMES AISLADAS EN AMBAS MAMAS.
LAS REGIONES PECTOAXILARES ABARCADAS SE PRESENTAN LIBRES.
SIN CAMBIOS SIGNIFICATIVOS CON RESPECTO A MAMOGRAFÍA ANTERIOR REALIZADA EN FECHA 11-01-20 EN ESTE MISMO SERVICIO.
CONCLUSIÓN:
- CALCIFICACIONES CON CARACTERES BENIGNOS EN AMBAS MAMAS.
- BI-RADS 2 (Según la ACR).
RECOMENDACIONES:
- SE SUGIERE CONTROL MAMOGRÁFICO ANUAL.